Edad: 47 años
Indicación: Control
Antecedentes familiares: No
Tratamiento hormonal: No
FUM: hace más de 1 año
Hijos: 5
MAMOGRAFÍA DIGITAL BILATERAL CRÁNEO-CAUDAL Y MEDIO LATERAL OBLÍCUAS
NO SE OBSERVAN ALTERACIONES CUTÁNEAS NI DEL MAMELÓN.
LAS MAMAS ESTÁN COMPUESTAS POR SECTORES DISPERSOS DE DENSIDAD FIBROGLANDULAR (MAMAS TIPO B).
EN LA MAMA IZQUIERDA Y ABARCANDO AMBOS CUADRANTES, SE VISUALIZA ÁREA DE ASIMETRÍA GLOBAL, SIN EVIDENCIA DE OTRO HALLAZGO PATOLÓGICO ASOCIADO.
NO SE OBSERVAN CALCIFICACIONES SOSPECHOSAS.
SE EVIDENCIAN CALCIFICACIONES VASCULARES INCIPIENTES EN AMBAS MAMAS.
IMÁGENES NODULARES CON CARACTERES GANGLIONARES EN LA REGIÓN PECTOAXILAR IZQUIERDA.
CONCLUSIÓN:
- ÁREA DE ASIMETRÍA GLOBAL EN MAMA IZQUIERDA.
- CALCIFICACIONES CON CARACTERES BENIGNOS EN AMBAS MAMAS.
- BI-RADS 2 (Según la ACR).
RECOMENDACIONES:
- SE SUGIERE CORRELACIÓN CON ECOGRAFÍA MAMARIA CONTROL MAMOGRÁFICA ANUAL.